EDAD: 68 años
INDICACIÓN: Control
HISTORIA FAMILIAR: No
TRATAMIENTO HORMONAL: No
ÚLTIMA MENSTRUACIÓN: hace 20 años
NÚMERO DE HIJOS: 2

MAMOGRAFÍA DIGITAL BILATERAL CRÁNEO-CAUDAL Y MEDIO LATERAL OBLÍCUAS
NO SE OBSERVAN ALTERACIONES CUTÁNEAS NI DEL MAMELÓN.-
LAS MAMAS ESTÁN COMPUESTAS POR SECTORES DISPERSOS DE DENSIDAD FIBROGLANDULAR (MAMAS TIPO B).-
EN LA INCIDENCIA MLO, REGIÓN SUPERIOR, PLANO POSTERIOR DE LA MAMA DERECHA SE VISUALIZA UNA PEQUEÑA IMAGEN NODULAR REDONDEADA, ISODENSA, CIRCUNSCRIPTA, DE 3 MM DE DIÁMETRO, CON CARACTERES DE GANGLIO LINFÁTICO INTRAMAMARIO.-
EN LA REGIÓN RETROAREOLAR, PLANO ANTERIOR DE LA MAMA DERECHA, SE OBSERVA UN ÁREA DE ASIMETRÍA FOCAL, SUGERENTE DE ESTUDIO COMPLEMENTARIO.-
NO SE OBSERVAN CALCIFICACIONES SOSPECHOSAS.-
SE EVIDENCIAN CALCIFICACIONES VASCULARES INCIPIENTES Y PUNTIFORMES AISLADAS EN AMBAS MAMAS.-
IMÁGENES NODULARES CON CARACTERES GAGNLIONARES EN LA REGIÓN PECTOAXILAR IZQUIERDA.-
CONCLUSIÓN:
- IMAGEN NODULAR CON CARÁCTER DE GLI EN MAMA DERECHA.-
- ÁREA DE DENSIDAD FOCAL ASIMÉTRICA EN MAMA DERECHA.-
- CALCIFICACIONES CON CARACTERES BENIGNOS EN AMBAS MAMAS.-
- BI-RADS 0 (Según la ACR). Requerirá de imágenes adicionales.-
RECOMENDACIONES:
- SE SUGIERE ECOGRAFÍA MAMARIA O COMPARACIÓN CON ESTUDIOS ANTERIORES.